Edad: 67 años
Motivo: Control
Antecedentes familiares: No
Terapia hormonal: No
Última menstruación: hace 17 años
Hijos: 3
MAMOGRAFÍA DIGITAL BILATERAL CRÁNEO-CAUDAL Y MEDIO LATERAL OBLÍCUAS
NO SE OBSERVAN ALTERACIONES CUTÁNEAS NI DEL MAMELÓN.
LAS MAMAS ESTÁN COMPUESTAS POR TEJIDO ADIPOSO CASI EN SU TOTALIDAD (MAMAS TIPO A).
NO SE OBSERVAN CALCIFICACIONES SOSPECHOSAS.
SE VISUALIZAN CALCIFICACIONES PUNTIFORMES AISLADAS EN AMBAS MAMAS.
IMÁGENES NODULARES VISUALIZADOS PARCIALMENTE, CON CARACTERES GANGLIONARES, EN LA REGIÓN PECTOAXILAR DERECHA.
SIN CAMBIOS SIGNIFICATIVOS CON RESPECTO A MAMOGRAFÍAS ANTERIORES REALIZADAS EN EL 2017 Y 2018 EN ESTE MISMO SERVICIO.
CONCLUSIÓN:
- CALCIFICACIONES CON CARACTERES BENIGNOS EN AMBAS MAMAS.
- BI-RADS 2 (Según la ACR).
RECOMENDACIONES:
- SE SUGIERE CONTROL MAMOGRÁFICO ANUAL.